EDAD: 58 años
MOTIVO: Control
HISTORIA FAMILIAR: No
TERAPIA HORMONAL: No
ÚLTIMA MENSTRUACIÓN: hace 3 años
HIJOS: 4
MAMOGRAFÍA DIGITAL BILATERAL CRÁNEO-CAUDAL Y MEDIO LATERAL OBLÍCUAS
NO SE OBSERVAN ALTERACIONES CUTÁNEAS NI DEL MAMELÓN.
LAS MAMAS ESTÁN COMPUESTAS POR SECTORES DISPERSOS DE DENSIDAD FIBROGLANDULAR (MAMAS TIPO B).
EN EL CII, PLANO MEDIO DE LA MAMA DERECHA, SE VISUALIZA UNA IMAGEN NODULAR OVALADA, ISODENSA, CIRCUSNCRITA, DE 7 MM DE DIÁMETRO MAYOR.
SE EVIDENCIA UNA CALCIFICACIÓN ANULAR EN LA MAMA DERECHA.
NO SE OBSERVAN CALCIFICACIONES SOSPECHOSAS.
IMÁGENES NODULARES CON CARACTERES GANGLIONARES EN AMBAS REGIONES PECTOAXILARES.
REGIÓN PECTOAXILAR DERECHA LIGERAMENTE PROMINENTE, A EXPENSAS DE TEJIDO ADIPOSO.
SIN CAMBIOS SIGNIFICATIVOS CON RESPECTO A MAMOGRAFÍAS ANTERIORES REALIZADAS EN EL 2019 Y 2020.
CONCLUSIÓN:
- IMAGEN NODULAR DE NATURALEZA A DETERMINAR EN MAMA DERECHA.
- CALCIFICACIÓN CON CARÁCTER BENIGNO EN MAMA DERECHA.
ECOGRAFÍA MAMARIA REALIZADA EN LA FECHA DE HOY INFORMA SIGNOS LEVES DE MASTITIS IZQUIERDA. BI-RADS 2 (Según la ACR).
RECOMENDACIONES:
- SE SUGIERE CONTROLES SEGÚN CRITERIO DEL MÉDICO TRATANTE.